Edad: 40 años
Motivo del estudio: Primer control mamográfico – Pezón supernumerario izquierdo??
Antecedentes familiares: Madre
Tratamiento hormonal: No
FUM: hace 3 años
Número de hijos: 3

MAMOGRAFÍA DIGITAL BILATERAL CRÁNEO-CAUDAL Y MEDIO LATERAL OBLÍCUAS
NO SE OBSERVAN ALTERACIONES CUTÁNEAS.
LAS MAMAS ESTÁN COMPUESTAS POR SECTORES DISPERSOS DE DENSIDAD FIBROGLANDULAR (TIPO B).
NO SE OBSERVAN CALCIFICACIONES SOSPECHOSAS.
SE VISUALIZAN CALCIFICACIONES PUNTIFORMES AISLADAS EN AMBAS MAMAS.
IMÁGENES NODULARES CON CARACTERES GANGLIONARES EN AMBAS REGIONES PECTOAXILARES.
CONCLUSIÓN:
- CALCIFICACIONES CON CARACTERES BENIGNOS EN AMBAS MAMAS.
- BI-RADS 2 (Según la ACR).
RECOMENDACIONES:
- SE SUGIERE CORRELACIÓN CON ECOGRAFÍA MAMARIA Y CONTROLES SEGÚN CRITERIO DEL MÉDICO TRATANTE.